Edad: 74 años
Motivo: Control
Antecedentes familiares: No
Tratamiento hormonal: No
Última menstruación: hace 22 años
Número de hijos: 3

MAMOGRAFÍA DIGITAL DERECHA CRÁNEO-CAUDAL, MEDIO LATERAL OBLÍCUA Y LATERAL ESTRICTA
NO SE OBSERVAN ALTERACIONES CUTÁNEAS NI DEL MAMELÓN.
LA MAMA SE COMPONE DE SECTORES DISPERSOS DE DENSIDAD FIBROGLANDULAR (MAMA TIPO B).
NO SE OBSERVAN CALCIFICACIONES SOSPECHOSAS.
SE VISUALIZAN CALCIFICACIONES VASCULARES Y UNA CALCIFICACIÓN ANULAR.
IMÁGENES NODULARES CON CARACTERES GANGLIONARES EN LA REGIÓN PECTOAXILAR.
REGIÓN PECTOAXILAR PROMINENTE, A EXPENSAS DE TEJIDO ADIPOSO.
CONCLUSIÓN:
- CALCIFICACIONES CON CARACTERES BENIGNOS.
- BI-RADS 2 (Según la ACR).
RECOMENDACIONES:
- SUGERIMOS CONTROL MAMOGRÁFICO ANUAL.